Edad: 43 años
Motivo: Primer control mamográfico
Antecedentes familiares: No
Terapia hormonal: No
Última menstruación: este mes
Hijos: 3
MAMOGRAFÍA DIGITALIZADA BILATERAL CRÁNEO-CAUDAL Y MEDIO LATERAL OBLÍCUAS
NO SE OBSERVAN ALTERACIONES CUTÁNEAS NI DEL MAMELÓN.
LAS MAMAS SE PRESENTAN HETEROGÉNEAMENTE DENSAS QUE PODRÍA OCULTAR ALGUNOS NÓDULOS PEQUEÑOS (MAMAS TIPO C).
EN AMBAS MAMAS IMPRESIONAN ALGUNAS OPACIDADES NODULARES OVALADAS, ISODENSAS Y DE MÁRGENES OSCURECIDOS, QUE MIDEN ENTRE 3 Y 6 MM DE DIÁMETRO MAYOR.
EN EL CSE, PLANO POSTERIOR DE LA MAMA DERECHA, SE VISUALIZA UNA IMAGEN NODULAR OVALADA, ISODENSA, CIRCUNSCRITA, DE 7 MM DE DIÁMETRO MAYOR, CON CARACTERES DE GANGLIO LINFÁTICO INTRAMAMARIO.
NO SE OBSERVAN CALCIFICACIONES SOSPECHOSAS.
SE EVIDENCIAN CALCIFICACIONES PUNTIFORMES AISLADAS EN AMBAS MAMAS.
IMÁGENES NODULARES CON CARACTERES GANGLIONARES EN AMBAS REGIONES PECTOAXILARES.
CONCLUSIÓN:
- MAMAS CON ÁREAS DENSAS.
- OPACIDADES NODULARES DE NATURALEZA A DETERMINAR EN AMBAS MAMAS.
- IMAGEN NODULAR CON CARACTERES DE GLI EN MAMA DERECHA.
- CALCIFICACIONES CON CARACTERES BENIGNOS EN AMBAS MAMAS.
- BI-RADS 0 (Según la ACR). Requerirá de estudio complementario.
RECOMENDACIONES:
- SE SUGIERE ECOGRAFÍA MAMARIA PARA POSTERIOR RECATEGORIZACIÓN.